Edad: 47 años
Motivo del estudio: Control
Antecedentes familiares: No
Terapia hormonal: ACI
FUM: el mes pasado
Hijos: 3

MAMOGRAFÍA DIGITALIZADA BILATERAL CRÁNEO-CAUDAL Y MEDIO LATERAL OBLÍCUAS
No se observan alteraciones cutáneas ni del pezón.
Las mamas se presentan heterogéneamente densas que podría ocultar algunos nódulos pequeños (ACR tipo c).
En la incidencia MLO, región superior, plano posterior de la mama derecha, impresiona un área de asimetría, de aspecto nodular, la cual requerirá de evaluación complementaria.
No se visualizan calcificaciones sospechosas de malignidad.
Imágenes nodulares con caracteres ganglionares en ambas regiones pectoaxilares.
No se cuenta con estudios previos para informe comparativo.
CONCLUSIÓN Y VALORACIÓN:
- Mamas con áreas densas.
- Asimetría nodular en mama derecha.
- BI-RADS ® 0 (según la ACR).
RECOMENDACIONES:
- Se sugiere ecografía mamaria para posterior recategorización.